Edad: 37 años
Motivo del estudio: Nódulo palpable en mama derecha
Antecedentes familiares: No
Tratamiento hormonal: ACI
Última menstruación: el mes pasado
Hijos: 3

MAMOGRAFÍA DIGITALIZADA BILATERAL CRÁNEO-CAUDAL Y MEDIO LATERAL OBLÍCUAS
No se observan alteraciones cutáneas ni del pezón.
Las mamas se presentan heterogéneamente densas que podría ocultar algunos nódulos pequeños (ACR tipo c).
En el CSI, plano posterior de la mama derecha, se visualiza una imagen nodular ovalada, isodensa y de margen microlobulada, de 18 mm de diámetro mayor.
No se observan calcificaciones sospechosas de malignidad.
Se evidencian calcificaciones puntiformes aisladas en ambas mamas.
Imágenes nodulares con caracteres ganglionares en la región pectoaxilar izquierda.
CONCLUSIÓN:
- Mamas con áreas densas.
- Imagen nodular de naturaleza a determinar en la mama derecha.
- Calcificaciones con caracteres benignos en ambas mamas.
- BI-RADS ® 0 (según la ACR).
RECOMENDACIONES:
- Se sugiere ecografía mamaria para posterior recategorización.